Edad: 61 años
Motivo del estudio: Control
Antecedentes familiares: No
Terapia hormonal: No
Última menstruación: hace 8 años
Número de hijos: 5

MAMOGRAFÍA DIGITAL BILATERAL CRÁNEO-CAUDAL Y MEDIO LATERAL OBLÍCUAS
NO SE OBSERVAN ALTERACIONES CUTÁNEAS NI DEL MAMELÓN.
LAS MAMAS ESTÁN COMPUESTAS POR SECTORES DISPERSOS DE DENSIDAD FIBROGLANDULAR (MAMAS TIPO B).
NO SE OBSERVAN CALCIFICACIONES SOSPECHOSAS.
SE VISUALIZAN CALCIFICACIONES VASCULARES INCIPIENTES EN AMBAS MAMAS.
IMÁGENES NODULARES CON CARACTERES GANGLIONARES EN AMBAS REGIONES PECTOAXILARES.
SIN CAMBIOS SIGNIFICATIVOS CON RESPECTO A MAMOGRAFÍA ANTERIOR DEL 31-01-20.
CONCLUSIÓN:
- CALCIFICACIONES CON CARACTERES BENIGNOS EN AMBAS MAMAS.
- BI-RADS 2 (Según la ACR).
RECOMENDACIONES:
- SE SUGIERE CONTROL MAMOGRÁFICO ANUAL.